Edad: 46 años
Motivo del estudio: Control
Historia familiar: Prima(s)
Terapia hormonal: Mirena
FUM: hace más de 1 año
Hijos: 3
MAMOGRAFÍA DIGITAL BILATERAL CRÁNEO-CAUDAL Y MEDIO LATERAL OBLÍCUAS
NO SE OBSERVAN ALTERACIONES CUTÁNEAS NI DEL PEZÓN.
LAS MAMAS ESTÁN COMPUESTAS POR SECTORES DISPERSOS DE DENSIDAD FIBROGLANDULAR (MAMAS TIPO B).
EN EL CSE, PLANO MEDIO DE LA MAMA IZQUIERDA, SE VISUALIZA UNA IMAGEN NODULAR OVALADA, ISODENSA, CIRCUNSCRIPTA, DE 5 MM DE DIÁMETRO MAYOR, CON CARACTERES DE GANGLIO LINFÁTICO INTRAMAMARIO.
NO SE OBSERVAN CALCIFICACIONES SOSPECHOSAS.
IMÁGENES NODULARES CON CARACTERES GANGLIONARES EN LA REGIÓN PECTOAXILAR DERECHA. LA REGIÓN PECTOAXILAR IZQUIERDA FUE ESCASAMENTE ABARCADA, POR LO QUE NO PODEMOS DESCARTAR LA PRESENCIA DE MAMA AXILAR DE ESE LADO, VISUALIZADO EN MAMOGRAFÍA ANTERIOR DE FECHA 22-02-21.
CONCLUSIÓN:
- IMAGEN NODULAR CON CARÁCTER DE GLI EN MAMA IZQUIERDA.
- BI-RADS 2 (Según la ACR).
RECOMENDACIONES:
- SE SUGIERE CONTROL MAMOGRÁFICO ANUAL.